Edad: 61 años
Motivo del estudio: Control
Historia familiar: No
Terapia hormonal: No
FUM: hace 11 años
Hijos: 1

MAMOGRAFÍA DIGITALIZADA BILATERAL CRÁNEO-CAUDAL Y MEDIO LATERAL OBLÍCUAS
No se observan alteraciones cutáneas ni del pezón.
Las mamas están compuestas por sectores dispersos de densidad fibroglandular (mamas tipo b).
En el CSE, plano posterior de la mama derecha, impresiona un área de asimetría focal, la cual requerirá de evaluación complementaria.
No se observan calcificaciones sospechosas.
Se evidencian calcificaciones redondeadas aisladas en ambas mamas.
Imágenes nodulares con caracteres ganglionares en ambas regiones pectoaxilares.
CONCLUSIÓN:
- Área de asimetría focal en la mama derecha.
- Calcificaciones con caracteres benignos en ambas mamas.
- Bi-rads 0 (según la ACR). Requerirá de estudio complementario.
RECOMENDACIONES:
- Se sugiere ecografía mamaria para posterior recategorización.